Edad: 50 años
Indicación: Control
Antecedentes familiares: No
Tratamiento hormonal: No
FUM: hace 1 año
Hijos: 4
MAMOGRAFÍA DIGITALIZADA BILATERAL CRÁNEO-CAUDAL Y MEDIO LATERAL OBLÍCUAS
No se observan alteraciones cutáneas ni del pezón.
Las mamas están compuestas por sectores dispersos de densidad fibroglandular (ACR tipo b).
No se visualizan calcificaciones sospechosas de malignidad.
Se evidencian calcificaciones vasculares incipientes en ambas mamas.
Imagen nodular visualizado parcialmente, con carácter ganglionar, en la región pectoaxilar izquierda.
En estudio actual impresiona una ligera disminución de la densidad mamaria, en relación a mamografías anteriores.
CONCLUSIÓN Y VALORACIÓN:
- Calcificaciones con caracteres benignos en ambas mamas.
- BI-RADS ® 2 (según la ACR).
RECOMENDACIONES:
- Se sugiere control anual.